Edad: 82 años
Motivo: Mastalgia izquierda
Antecedentes familiares: No
Tratamiento hormonal: No
FUM: hace 42 años
Hijos: 5

MAMOGRAFÍA DIGITALIZADA BILATERAL CRÁNEO-CAUDAL Y MEDIO LATERAL OBLÍCUAS
Las mamas están compuestas por sectores dispersos de densidad fibroglandular (ACR tipo b).
En el CSE, plano medio de la mama derecha, se visualiza una imagen nodular ovalada, hiperdensa, circunscrita, de 9 mm de diámetro mayor. Adyacente a la misma, y en la incidencia MLO, plano posterior, impresiona un área de asimetría, de aspecto irregular, la cual requerirá de evaluación complementaria.
En la mama izquierda, CSE, plano medio, se observa una imagen nodular ovalada, isodensa, circunscrita, de 5 mm de diámetro mayor, con caracteres de ganglio linfático intramamario. Y en el CII, plano profundo, se evidencia parcialmente otra imagen nodular, de similares características (¿nevus cutáneo?).
Se evidencian calcificaciones vasculares incipientes en ambas mamas.
Imágenes nodulares con caracteres ganglionares en ambas regiones pectoaxilares.
No se cuenta con estudios previos para informe comparativo.
CONCLUSIÓN Y VALORACIÓN:
- Área de asimetría e imagen nodular de naturaleza a determinar en la mama derecha.
- Imagen nodular con carácter de GLI en la mama izquierda.
- Calcificaciones con caracteres benignos en ambas mamas.
- BI-RADS ® 0 (según la ACR). Requerirá de estudio complementario.
RECOMENDACIONES:
- Se sugiere correlación con ecografía mamaria para posterior recategorización.